Edad: 63 años
Indicación: Mastectomía derecha – Control
Antecedentes familiares: Hermana(s)
Terapia hormonal: No
Última menstruación: hace 15 años
Número de hijos: 1
MAMOGRAFÍA DIGITAL IZQUIERDA CRÁNEO-CAUDAL, MEDIO LATERAL OBLÍCUA Y LATERAL ESTRICTA
NO SE OBSERVAN ALTERACIONES CUTÁNEAS NI DEL MAMELÓN.
LA MAMA SE PRESENTA HETEROGÉNEAMENTE DENSA, LO QUE PODRÍA OCULTAR ALGUNOS NÓDULOS PEQUEÑOS (MAMA TIPO C).
NO SE OBSERVAN CALCIFICACIONES SOSPECHOSAS.
SE VISUALIZAN CALCIFICACIONES VASCULARES INCIPIENTES Y PUNTIFORMES AISLADAS.
LA REGIÓN PECTOAXILAR ABARCADA SE PRESENTA LIBRE.
SIN CAMBIOS SIGNIFICATIVOS CON RESPECTO A MAMOGRAFÍA ANTERIOR REALIZADA EN FECHA 12-11-19 EN ESTE MISMO SERVICIO.
ECOGRAFÍA MAMARIA PRACTICADA EL 13-01-20 INFORMA ESTUDIO DENTRO DE LOS PARÁMETROS NORMALES.
CONCLUSIÓN:
- MAMA CON ÁREAS DENSAS.
- CALCIFICACIONES CON CARACTERES BENIGNOS.
- BI-RADS 2 (Según la ACR).
RECOMENDACIONES:
- SUGERIMOS CORRELACIÓN CON ECOGRAFÍA MAMARIA ACTUALIZADA DEBIDO AL PATRÓN MAMOGRÁFICO Y CONTROL MAMOGRÁFICO ANUAL.